Edad: 67 años
Motivo: Control
Historia familiar: No
Terapia hormonal: No
Última menstruación: hace 15 años
Número de hijos: 2

MAMOGRAFÍA DIGITALIZADA BILATERAL CRÁNEO-CAUDAL Y MEDIO LATERAL OBLÍCUAS
No se observan alteraciones cutáneas ni del pezón.
Las mamas están compuestas por sectores dispersos de densidad fibroglandular (ACR tipo b).
No se visualizan calcificaciones sospechosas.
Se evidencian calcificaciones puntiformes aisladas en ambas mamas.
Imágenes nodulares con caracteres ganglionares en ambas regiones pectoaxilares.
Sin cambios significativos con respecto a mamografía anterior.
Ecografía mamaria previa informa mamas ecográficamente normales.
CONCLUSIÓN:
- Calcificaciones con caracteres benignos en ambas mamas.
- BI-RADS ® 2 (según la ACR).
RECOMENDACIONES:
- Se sugiere control anual.